EDAD: 76 años
MOTIVO: Primer control mamográfico
ANTECEDENTES FAMILIARES: No
TERAPIA HORMONAL: No
ÚLTIMA MENSTRUACIÓN: hace 30 años
NÚMERO DE HIJOS: 12
MAMOGRAFÍA DIGITAL BILATERAL CRÁNEO-CAUDAL Y MEDIO LATERAL OBLÍCUAS
NO SE OBSERVAN ALTERACIONES CUTÁNEAS NI DEL MAMELÓN.-
LAS MAMAS ESTÁN COMPUESTAS POR SECTORES DISPERSOS DE DENSIDAD FIBROGLANDULAR (MAMAS TIPO B).-
NO SE OBSERVAN CALCIFICACIONES SOSPECHOSAS.-
SE VISUALIZAN CALCIFICACIONES VASCULARES Y PUNTIFORMES AILADAS EN AMBAS MAMAS.-
IMÁGENES NODULARES CON CARACTERES GANGLIONARES EN LA REGIÓN PECTOAXILAR DERECHA.-
CONCLUSIÓN:
- CALCIFICACIONES CON CARACTERES BENIGNOS EN AMBAS MAMAS.-
- BI-RADS 2 (Según la ACR).
RECOMENDACIONES:
- SE SUGIERE CORRELACIÓN CON ECOGRAFÍA MAMARIA Y CONTROL ANUAL.-